Edad: 64 años
Motivo del estudio: Control
Historia familiar: No
Terapia hormonal: No
Última menstruación: hace 13 años
Hijos: 3
MAMOGRAFÍA DIGITALIZADA BILATERAL CRÁNEO-CAUDAL Y MEDIO LATERAL OBLÍCUAS
No se observan alteraciones cutáneas ni del pezón.
Las mamas están compuestas por sectores dispersos de densidad fibroglandular (mamas tipo b).
No se observan calcificaciones sospechosas.
Se visualizan calcificaciones vasculares incipientes y redondeadas aisladas en ambas mamas y una calcificación grosera, compatible con fibroadenoma calcificado, en la mama izquierda.
Imagen nodular con carácter ganglionar, en la región pectoaxilar derecha.
CONCLUSIÓN:
- Calcificaciones con caracteres benignos en ambas mamas.
- Bi-rads 2 (según la ACR).
RECOMENDACIONES:
- Se sugiere control mamográfico anual.